EDAD: 58 años
MOTIVO: Control
HISTORIA FAMILIAR: No
TERAPIA HORMONAL: No
ÚLTIMA MENSTRUACIÓN: hace 5 años
HIJOS: 3
MAMOGRAFÍA DIGITAL BILATERAL CRÁNEO-CAUDAL Y MEDIO LATERAL OBLÍCUAS
NO SE OBSERVAN ALTERACIONES CUTÁNEAS NI DEL MAMELÓN.
LAS MAMAS ESTÁN COMPUESTAS POR SECTORES DISPERSOS DE DENSIDAD FIBROGLANDULAR (MAMAS TIPO B).
EN LA REGIÓN RETROAREOLAR, PLANO ANTERIOR DE LA MAMA IZQUIERDA, SE VISUALIZA UNA IMAGEN NODULAR REDONDEADA, ISODENSA, CIRCUSNCRITA, DE 4 MM DE DIÁMETRO (GANGLIO LINFÁTICO INTRAMAMARIO?, NEVUS CUTÁNEO?).
NO SE OBSERVAN CALCIFICACIONES SOSPECHOSAS.
SE EVIDENCIAN CALIFICACIONES PUNTIFORMES AISLADAS EN AMBAS MAMAS.
IMÁGENES NODULARES CON CARACTERES GANGLIONARES EN AMBAS REGIONES PECTOAXILARES.
CONCLUSIÓN:
- IMAGEN NODULAR CON CARÀCTER BENIGNO EN LA MAMA IZQUIERDA.
- CALCIFICACIONES CON CARACTERES BENIGNOS EN AMBAS MAMAS.
- BI-RADS 2 (Según la ACR).
RECOMENDACIONES:
- SE SUGIERE CORRELACIÓN CON ECOGRAFÍA MAMARIA Y CONTROL ANUAL.